Edad: 52 años
Motivo del estudio: Control
Historia familiar: No
Terapia hormonal: No
FUM: hace más de 1 año
Hijos: 4

MAMOGRAFÍA DIGITAL BILATERAL CRÁNEO-CAUDAL Y MEDIO LATERAL OBLÍCUAS
LAS MAMAS SE PRESENTAN HETEROGÉNEAMENTE DENSAS QUE PODRÍA OCULTAR ALGUNOS NÓDULOS PEQUEÑOS (MAMAS TIPO C).
EN EL CSE, PLANO POSTERIOR DE AMBAS MAMAS, SE VISUALIZAN DOS IMÁGENES NODULARES OVALADAS, ISODENSAS, CIRCUNSCRITAS, LA DEL LADO DERECHO MIDE 7 MM Y LA DEL IZQUIERDO 6 MM DE DIÁMETRO MAYOR, CON CARACTERES DE GANGLIOS LINFÁTICOS INTRAMAMARIOS.
NO SE OBSERVAN CALCIFICACIONES SOSPECHOSAS.
SE EVIDENCIAN CALCIFICACIONES VASCULARES INCIPIENTES Y PUNTIFORMES AISLADAS EN AMBAS MAMAS.
IMÁGENES NODULARES CON CARACTERES GANGLIONARES EN AMBAS REGIONES PECTOAXILARES.
SIN CAMBIOS SIGNIFICATIVOS CON RESPECTO A MAMOGRAFÍAS ANTERIORES.
CONCLUSIÓN:
- MAMAS CON ÁREAS DENSAS.
- IMÁGENES NODULARES CON CARACTERES DE GLI EN AMBAS MAMAS.
- CALCIFICACIONES CON CARACTERES BENIGNOS EN AMBAS MAMAS.
- BI-RADS 2 (Según la ACR).
RECOMENDACIONES:
- SE SUGIERE CORRELACIÓN CON ECOGRAFÍA MAMARIA DEBIDO AL PATRÓN MAMOGRÁFICO.